Edad: 71 años
Indicación: Cirugía conservadora derecha - Control
Historia familiar: Abuela(s)
Tratamiento hormonal: No
FUM: hace 18 años
Hijos: 3
MAMOGRAFÍA DIGITAL BILATERAL CRÁNEO-CAUDAL Y MEDIO LATERAL OBLÍCUAS
MAMAS ASIMÉTRICAS, SIENDO LA DE MENOR TAMAÑO LA DEL LADO DERECHO.
LAS MAMAS SE PRESENTAN HETEROGÉNEAMENTE DENSAS QUE PODRÍAN OCULTAR ALGUNOS NÓDULOS PEQUEÑOS (MAMAS TIPO C).
EN EL CSE DE LA MAMA DERECHA SE OBSERVA RETRACCIÓN CUTÁNEA, CON DISTORSIÓN DE LA ARQUITECTURA PARENQUIMATOSA A ESE NIVEL, A CORRELACIONAR CON ANTECEDENTE QUIRÚRGICO.
EN LA INCIDENCIA CC, REGIÓN INTERNA, PLANO MEDIO DE LA MAMA IZQUIERDA, SE OBSERVA UN ÁREA DE ASIMETRÍA, YA VISUALIZADA EN ESTUDIO SIMILAR ANTERIOR.
SE VISUALIZAN CALCIFICACIONES VASCULARES EN LA MAMA DERECHA Y REDONDEADAS AISLADAS EN AMBAS MAMAS.
LAS REGIONES PECTOAXILAR ABARCADAS SE PRESENTAN LIBRES.
SIN CAMBIOS SIGNIFICATIVOS CON RESPECTO A MAMOGRAFÍA ANTERIOR REALIZADA EN FECHA 17-04-18 EN ESTE MISMO SERVICIO.
CONCLUSIÓN:
- MAMAS CON ÁREAS DENSAS.
- ÁREA DE ASIMETRÍA EN MAMA IZQUIERDA.
- CALCIFICACIONES CON CARACTERES BENIGNOS EN AMBAS MAMAS.
- BI-RADS 0 (Según la ACR). Requerirá de estudio complementario.
RECOMENDACIONES:
- SE SUGIERE ECOGRAFÍA MAMARIA PARA POSTERIOR RECATEGORIZACIÓN.